Edad: 82 años
Motivo: Control
Historia familiar: Hija
Tratamiento hormonal: No
FUM: hace 34 años
Número de hijos: 6

MAMOGRAFÍA DIGITAL BILATERAL CRÁNEO-CAUDAL Y MEDIO LATERAL OBLÍCUAS
NO SE OBSERVAN ALTERACIONES CUTÁNEAS NI DEL PEZÓN.
LAS MAMAS ESTÁN COMPUESTAS POR TEJIDO ADIPOSO CASI EN SU TOTALIDAD, OBSERVÁNDOSE UN REMANENTE DE TEJIDO GLANDULAR EN AMBAS REGIONES RETROAREOLARES (MAMAS TIPO A).
NO SE OBSERVAN CALCIFICACIONES SOSPECHOSAS.
SE EVIDENCIAN CALCIFICACIONES VASCULARES EN AMBAS MAMAS.
LAS REGIONES PECTOAXILARES ABARCADAS SE PRESENTAN LIBRES.
SIN CAMBIOS SIGNIFICATIVOS CON RESPECTO A MAMOGRAFÍAS ANTERIORES.
CONCLUSIÓN:
- CALCIFICACIONES CON CARACTERES BENIGNOS EN AMBAS MAMAS.
- BI-RADS 2 (Según la ACR).
RECOMENDACIONES:
- SE SUGIERE CONTROLES SEGÚN CRITERIO DEL MÉDICO TRATANTE.